EDAD: 45 años
MOTIVO DEL ESTUDIO: Control
HISTORIA FAMILIAR: No
TRATAMIENTO HORMONAL: No
ÚLTIMA MENSTRUACIÓN: hace 2 meses
HIJOS: 2
MAMOGRAFÍA DIGITALIZADA BILATERAL CRÁNEO-CAUDAL Y MEDIO LATERAL OBLÍCUAS
No se observan alteraciones cutáneas ni del pezón.
Las mamas están compuestas por sectores dispersos de densidad fibroglandular (mamas tipo b).
En la incidencia CC, región interna, plano medio de la mama izquierda y con proyección hacia la periferia, se visualiza una imagen nodular ovalada, isodensa, circunscrita, de 6 mm de diámetro mayor, la cual según la ectoscopía correspondería a nevus cutáneo.
No se observan calcificaciones sospechosas.
Se evidencian calcificaciones puntiformes aisladas en ambas mamas.
Imágenes nodulares con caracteres ganglionares en ambas regiones pectoaxilares.
Sin cambios significativos con respecto a mamografía anterior.
CONCLUSIÓN:
- Calcificaciones con caracteres benignos en ambas mamas.
- Bi-rads 2 (según la ACR).
RECOMENDACIONES:
- Se sugiere correlación con ecografía mamaria y control mamográfico anual.